Edad: 57 años
Indicación: Traumatismo de mama izquierda - Control
Antecedentes familiares: No
Terapia hormonal: No
FUM: hace 8 años
Hijos: 1
MAMOGRAFÍA DIGITAL BILATERAL CRÁNEO-CAUDAL Y MEDIO LATERAL OBLÍCUAS
NO SE OBSERVAN ALTERACIONES CUTÁNEAS NI DEL MAMELÓN.
LAS MAMAS ESTÁN COMPUESTAS POR SECTORES DISPERSOS DE DENSIDAD FIBROGLANDULAR, OBSERVÁNDOSE MAYOR CONFLUENCIA ESTROMAL EN AMBAS REGIONES RETROAREOLARES (MAMAS TIPO B).
NO SE OBSERVAN CALCIFICACIONES SOSPECHOSAS.
SE VISUALIZAN CALCIFICACIONES PUNTIFORMES AISLADAS EN AMBAS MAMAS Y UNA CALCIFICACIÓN ANULAR EN LA MAMA DERECHA.
IMÁGENES NODULARES CON CARACTERES GANGLIONARES EN AMBAS REGIONES PECTOAXILARES.
SIN CAMBIOS SIGNIFICATIVOS CON RESPECTO A MAMOGRAFÍA ANTERIOR REALIZADA EN FECHA 29-10-19 EN ESTE MISMO SERVICIO.
CONCLUSIÓN:
- CALCIFICACIONES CON CARACTERES BENIGNOS EN AMBAS MAMAS.
- BI-RADS 2 (Según la ACR).
RECOMENDACIONES:
- SE SUGIERE CORRELACIÓN CON ECOGRAFÍA MAMARIA DEBIDO AL ANTECEDENTE DE LA PACIENTE Y CONTROL MAMOGRÁFICO ANUAL.